Edad: 70 años
Motivo del estudio: Control
Antecedentes familiares: No
Tratamiento hormonal: No
FUM: hace 27 años
Hijos: 4

MAMOGRAFÍA DIGITALIZADA BILATERAL CRÁNEO-CAUDAL Y MEDIO LATERAL OBLÍCUAS
No se observan alteraciones cutáneas ni del pezón.
Las mamas están compuestas por tejido adiposo casi en su totalidad (mamas tipo a).
En ambas mamas impresionan algunas pequeñas opacidades nodulares ovaladas, isodensas y de márgenes oscurecidos, que miden entre 3 y 5 mm de diámetro mayor, sin cambios significativos con respecto a mamografía anterior.
No se observan calcificaciones sospechosas.
Se evidencian calcificaciones vasculares incipientes en ambas mamas.
Imágenes nodulares con caracteres ganglionares en ambas regiones pectoaxilares.
CONCLUSIÓN:
- Opacidades nodulares de naturaleza a determinar en ambas mamas.
- Calcificaciones con caracteres benignos en ambas mamas.
- Bi-rads 0 (según la ACR). Requerirá de estudio complementario.
RECOMENDACIONES:
- Se sugiere ecografía mamaria para posterior recategorización.